Edad: 72 años
Motivo del estudio: Control
Antecedentes familiares: Hermana(s)
Terapia hormonal: No
FUM: hace 29 años
Número de hijos: 3
MAMOGRAFÍA DIGITAL BILATERAL CRÁNEO-CAUDAL Y MEDIO LATERAL OBLÍCUAS
NO SE OBSERVAN ALTERACIONES CUTÁNEAS NI DEL MAMELÓN.
LAS MAMAS ESTÁN COMPUESTAS POR SECTORES DISPERSOS DE DENSIDAD FIBROGLANDULAR (MAMAS TIPO B).
NO SE OBSERVAN CALCIFICACIONES SOSPECHOSAS.
SE VISUALIZAN CALCIFICACIONES VASCULARES INCIPIENTES Y PUNTIFORMES AISLADAS EN AMBAS MAMAS.
IMÁGENES NODULARES CON CARACTERES GANGLIONARES EN AMBAS REGIONES PECTOAXILARES.
SIN CAMBIOS SIGNIFICATIVOS CON RESPECTO A MAMOGRAFÍAS ANTERIORES REALIZADAS EN EL 2019 Y 2020 EN ESTE MISMO SERVICIO.
CONCLUSIÓN:
- CALCIFICACIONES CON CARACTERES BENIGNOS EN AMBAS MAMAS.
- BI-RADS 2 (Según la ACR).
RECOMENDACIONES:
- SE SUGIERE CONTROL MAMOGRÁFICO ANUAL.